Edad: 74 años
Indicación: Control
Antecedentes familiares: No
Tratamiento hormonal: No
Última menstruación: hace 34 años
Número de hijos: 4
MAMOGRAFÍA DIGITALIZADA BILATERAL CRÁNEO-CAUDAL Y MEDIO LATERAL OBLÍCUAS
No se observan alteraciones cutáneas ni del pezón.
Las mamas están compuestas por sectores dispersos de densidad fibroglandular (ACR tipo b).
En ambas mamas impresionan algunas opacidades nodulares ovaladas, isodensas y de márgenes oscurecidos, que miden entre 3 y 6 mm de diámetro mayor, descritas como GLI en mamografía anterior.
No se observan calcificaciones sospechosas.
Se evidencian calcificaciones puntiformes aisladas en ambas mamas.
Imágenes nodulares con caracteres ganglionares, en ambas regiones pectoaxilares.
IMPRESIÓN DIAGNÓSTICA Y VALORACIÓN:
- Opacidades nodulares, estables y con caracteres de benignidad en ambas mamas.
- Calcificaciones con caracteres benignos en ambas mamas.
- BI-RADS ® 2 (según la ACR).
RECOMENDACIONES:
- Se sugiere correlación con ecografía mamaria y control mamográfico anual.